Edad: 47 años
Indicación: Control
Antecedentes familiares: Tía(s)
Terapia hormonal: No
FUM: este mes
Hijos: 3
MAMOGRAFÍA DIGITALIZADA BILATERAL CRÁNEO-CAUDAL Y MEDIO LATERAL OBLÍCUAS
NO SE OBSERVAN ALTERACIONES CUTÁNEAS NI DEL PEZÓN.
LAS MAMAS ESTÁN COMPUESTAS POR TEJIDO ADIPOSO CASI EN SU TOTALIDAD (MAMAS TIPO A).
NO SE OBSERVAN CALCIFICACIONES SOSPECHOSAS.
IMÁGENES NODULARES CON CARACTERES GANGLIONARES, EN AMBAS REGIONES PECTOAXILARES.
CONCLUSIÓN:
- MAMOGRAFÍA DENTRO DE LOS PARÁMETROS NORMALES PARA LA EDAD DE LA PACIENTE.
ECOGRAFÍA MAMARIA PREVIA INFORMA NÓDULO SÓLIDO EN MAMA IZQUIERDA. BI-RADS 0 (Según la ACR), EL CUAL NO TIENE TRADUCCIÓN MAMOGRÁFICA.
RECOMENDACIONES:
- SE SUGIERE CORRELACIÓN CON ECOGRAFÍA MAMARIA ACTUALIZADA.